Edad: 43 años
Motivo: Primer control mamográfico
Antecedentes familiares: No
Terapia hormonal: No
Última menstruación: este mes

MAMOGRAFÍA DIGITALIZADA BILATERAL CRÁNEO-CAUDAL Y MEDIO LATERAL OBLÍCUAS
No se observan alteraciones cutáneas ni del pezón.
Las mamas son muy densas, lo que disminuye la sensibilidad mamográfica (ACR tipo d).
No se observan calcificaciones sospechosas de malignidad.
Las regiones pectoaxilares abarcadas se presentan libres.
No se cuenta con estudios previos para informe comparativo.
CONCLUSIÓN:
- Mamas densas.
- BI-RADS ® 1 (según la ACR).
RECOMENDACIONES:
- Se sugiere ecografía mamaria debido al patrón mamográfico.